Edad: 51 años
Indicación: Control
Historia familiar: No
Tratamiento hormonal: No
FUM: este mes
Número de hijos: 3

MAMOGRAFÍA DIGITALIZADA BILATERAL CRÁNEO-CAUDAL Y MEDIO LATERAL OBLÍCUAS
No se observan alteraciones cutáneas ni del pezón.
Las mamas están compuestas por tejido adiposo casi en su totalidad (ACR tipo a).
En la unión de cuadrantes externos, plano medio de la mama izquierda, se observa una opacidad nodular, ovalada, isodensa y de margen oscurecido, de 6 mm de diámetro mayor (¿ganglio linfático intramamario?).
No se observan calcificaciones sospechosas de malignidad.
Imágenes nodulares con caracteres ganglionares, en ambas regiones pectoaxilares.
No se cuenta con estudios previos para informe comparativo.
CONCLUSIÓN Y VALORACIÓN:
- Opacidad nodular de naturaleza a determinar en la mama izquierda.
- BI-RADS ® 0 (según la ACR).
RECOMENDACIONES:
- Se sugiere correlación con ecografía mamaria para posterior recategorización.